EDAD: 60 años
MOTIVO DEL ESTUDIO: Control
HISTORIA FAMILIAR: Hermana(s)
TERAPIA HORMONAL: No
ÚLTIMA MENSTRUACIÓN: hace 15 años
HIJOS: 3

MAMOGRAFÍA DIGITALIZADA BILATERAL CRÁNEO-CAUDAL Y MEDIO LATERAL OBLÍCUAS
No se observan alteraciones cutáneas ni del pezón.
Las mamas están compuestas por sectores dispersos de densidad fibroglandular (ACR tipo b).
Se evidencian calcificaciones puntiformes aisladas en ambas mamas.
No se visualizan calcificaciones sospechosas de malignidad.
Imágenes nodulares con caracteres ganglionares, en ambas regiones pectoaxilares.
Sin cambios significativos con respecto a mamografía anterior.
CONCLUSIÓN Y VALORACIÓN:
- Calcificaciones con caracteres benignos en ambas mamas.
- BI-RADS ® 2 (según la ACR).
RECOMENDACIONES:
- Se sugiere control mamográfico anual.